Edad: 72 años
Motivo del estudio: Control
Antecedentes familiares: No
Tratamiento hormonal: No
Última menstruación: hace 25 años
Hijos: 1

MAMOGRAFÍA DIGITALIZADA BILATERAL CRÁNEO-CAUDAL Y MEDIO LATERAL OBLÍCUAS
No se observan alteraciones cutáneas ni del pezón.
Las mamas están compuestas por tejido adiposo casi en su totalidad (tipo a).
No se observan calcificaciones sospechosas.
Se evidencian calcificaciones vasculares incipientes en ambas mamas.
Las regiones pectoaxilares abarcadas se presentan libres.
Sin cambios significativos con respecto a mamografía anterior.
CONCLUSIÓN:
- Calcificaciones con caracteres benignos en ambas mamas.
- Bi-rads 2 (según la ACR).
RECOMENDACIONES:
- Se sugiere control mamográfico anual.